Edad: 52 años
Indicación: Control
Antecedentes familiares: No
Terapia hormonal: No
Última menstruación: hace 2 años
Hijos: 4

MAMOGRAFÍA DIGITAL BILATERAL CRÁNEO-CAUDAL Y MEDIO LATERAL OBLÍCUAS
NO SE OBSERVAN ALTERACIONES CUTÁNEAS NI DEL MAMELÓN.
LAS MAMAS ESTÁN COMPUESTAS POR SECTORES DISPERSOS DE DENSIDDAD FIBROGLANDULAR (MAMAS TIPO C).
NO SE OBSERVAN CALCIFICACIONES SOSPECHOSAS.
SE VISUALIZAN CALCIFICACIONES VASCULARES INCIPIENTES Y PUNTIFORMES AISLADAS EN AMBAS MAMAS Y DOS CALCIFICACIONES REDONDEADAS, UNA EN CADA MAMA.
IMAGEN NODULAR VISUALIZADO PARCIALMENTE, CON CARÁCTER GANGLIONAR, EN LA REGIÓN PECTOAXILAR IZQUIERDA.
AMBAS REGIONES PECTOAXILARES PROMINENTES, MÁS ACENTUADO DEL LADO DERECHO, A EXPENSAS DE TEJIDO ADIPSO.
EN ESTUDIO ACTUAL IMPRESIONA UNA LIGERA DISMINUCIÓN DE LA DENSIDAD MAMARIA, EN RELACIÓN A MAMOGRAFÍA ANTERIOR DE FECHA 27-10-18 REALIZADO EN ESTE MISMO SERVICIO.
CONCLUSIÓN:
- CALCIFICACIONES CON CARACTERES BENIGNOS EN AMBAS MAMAS.
- BI-RADS 2 (Según la ACR).
RECOMENDACIONES:
- SE SUGIERE CORRELACIÓN CON ECOGRAFÍA MAMARIA Y CONTROL MAMOGRÁFICO ANUAL.